Edad: 66 años
Motivo del estudio: Control
Historia familiar: No
Tratamiento hormonal: No
FUM: hace 13 años
Hijos: 4
MAMOGRAFÍA DIGITALIZADA BILATERAL CRÁNEO-CAUDAL Y MEDIO LATERAL OBLÍCUAS
No se observan alteraciones cutáneas. Se observa pezón umbilicado bilateral.
Las mamas están compuestas por tejido adiposo casi en su totalidad (mamas tipo a).
No se visualizan calcificaciones sospechosas.
Se evidencian calcificaciones vasculares incipientes en ambas mamas y una anular en la mama derecha.
Imágenes nodulares con caracteres ganglionares en ambas regiones pectoaxilares.
Sin cambios significativos con respecto a mamografías anteriores.
CONCLUSIÓN:
- Calcificaciones con caracteres benignos en ambas mamas.
- Bi-rads 2 (según la ACR).
RECOMENDACIONES:
- Se sugiere control mamográfico anual.